Edad: 47 años
Indicación: Nódulos en ambas mamas – Control
Historia familiar: No
Terapia hormonal: T4
FUM: hace 3 años
Número de hijos: 0

MAMOGRAFÍA DIGITALIZADA BILATERAL CRÁNEO-CAUDAL Y MEDIO LATERAL OBLÍCUAS
No se observan alteraciones cutáneas ni del pezón.
Las mamas se presentan heterogéneamente densas que podría ocultar algunos nódulos pequeños (mamas tipo c).
En ambas mamas impresionan varias imágenes nodulares ovaladas, isodensas, algunas circunscritas y otras de márgenes oscurecidos, que miden entre 4 y 8 mm de diámetro mayor, ya visualizadas en mamografía anterior.
No se observan calcificaciones sospechosas.
Se evidencian calcificaciones redondeadas aisladas en ambas mamas.
Las regiones pectoaxilares abarcadas se presentan libres.
CONCLUSIÓN:
- Mamas con áreas densas.
- Calcificaciones con caracteres benignos en ambas mamas.
- Imágenes nodulares en ambas mamas, las cuales, según ecografía mamaria previa, corresponderían a formaciones nodulares sólidas ya conocidas y sin cambios.
- Bi-rads 2 (según la ACR).
RECOMENDACIONES:
- Se sugiere control anual.